EDAD: 42 años
INDICACIÓN: Control
HISTORIA FAMILIAR: No
TRATAMIENTO HORMONAL: No
ÚLTIMA MENSTRUACIÓN: este mes
NÚMERO DE HIJOS: 2

MAMOGRAFÍA DIGITALIZADA BILATERAL CRÁNEO-CAUDAL Y MEDIO LATERAL OBLÍCUAS
No se observan alteraciones cutáneas ni del pezón.
Las mamas se presentan heterogéneamente densas que podría ocultar algunos nódulos pequeños, observándose mayor confluencia estromal en ambos cuadrantes superoexternos (ACR tipo c).
No se visualizan calcificaciones sospechosas.
Imágenes nodulares con caracteres ganglionares en ambas regiones pectoaxilares, algunos parcialmente visualizados.
Sin cambios significativos con respecto a mamografía anterior.
CONCLUSIÓN:
- Mamas con áreas densas.
- BI-RADS ® 1 (según la ACR).
RECOMENDACIONES:
- Se sugiere correlación con ecografía mamaria debido al patrón mamográfico.